Edad: 71 años
Motivo del estudio: Control
Antecedentes familiares: No
Terapia hormonal: No
FUM: hace 31 años
Hijos: 3

MAMOGRAFÍA DIGITAL BILATERAL CRÁNEO-CAUDAL Y MEDIO LATERAL OBLÍCUAS
NO SE OBSERVAN ALTERACIONES CUTÁNEAS NI DEL MAMELÓN.
LAS MAMAS ESTÁN COMPUESTAS POR SECTORES DISPERSOS DE DENSIDAD FIBROGLANDULAR (MAMAS TIPO B).
EN EL CSE, PLANO MEDIO DE LA MAMA DERECHA, SE VISUALIZA UNA IMAGEN NODULAR REDONDEADA, ISODENSA, CIRCUNSCRITA, DE 5 MM DE DIÁMETRO, CON CALCIFICACIONES ASOCIADAS, COMPATIBLE CON FIBROADENOMA INVOLUTIVO.
NO SE OBSERVAN CALCIFICACIONES SOSPECHOSAS.
SE EVIDENCIAN CALCIFICACIONES VASCULARES EN AMBAS MAMAS.
IMÁGENES NODULARES CON CARACTERES GANGLIONARES EN LA REGIÓN PECTOAXILAR DERECHA.
CONCLUSIÓN:
- IMAGEN NODULAR CON CARCTER DE FIBROADENOMA INVOLUTIVO CALCIFICADO EN LA MAMA DERECHA.
- CALCIFICACIONES CON CARACTERES BENIGNOS EN AMBAS MAMAS.
- BI-RADS 2 (Según la ACR).
RECOMENDACIONES:
- SE SUGIERE CONTROL MAMOGRÁFICO ANUAL.